Edad: 53 años
Motivo del estudio: Mastalgia izquierda
Historia familiar: No
Terapia hormonal: No
FUM: hace 5 años
Hijos: 4
MAMOGRAFÍA DIGITALIZADA BILATERAL CRÁNEO-CAUDAL Y MEDIO LATERAL OBLÍCUAS
NO SE OBSERVAN ALTERACIONES CUTÁNEAS NI DEL PEZÓN.
LAS MAMAS SE PRESENTAN HETEROGÉNEAMENTE DENSAS QUE PODRÍA OCULTAR ALGUNOS NÓDULOS PEQUEÑOS (MAMAS TIPO C).
EN EL CSE, PLANO POSTERIOR DE LA MAMA IZQUIERDA, SE VISUALIZA UNA PEQUEÑA IMAGEN NODULAR OVALADA, ISODENSA, CIRCUNSCRITA, DE 5 MM DE DIÁMETRO, CON CARACTERES DE GANGLIO LINFÁTICO INTRAMAMARIO.
NO SE OBSERVAN CALCIFICACIONES SOSPECHOSAS.
SE EVIDENCIAN CALCIFICACIONES VASCULARES INCIPIENTES EN AMBAS MAMAS.
IMÁGENES NODULARES CON CARACTERES GANGLIONARES EN AMBAS REGIONES PECTOAXILARES.
CONCLUSIÓN:
- MAMAS CON ÁREAS DENSAS.
- IMAGEN NODULAR CON CARÁCTER DE GLI EN LA MAMA IZQUIERDA.
- CALCIFICACIONES CON CARACTERES BENIGNOS EN AMBAS MAMAS.
- BI-RADS 2 (Según la ACR).
RECOMENDACIONES:
- SE SUGIERE CORRELACIÓN CON ECOGRAFÍA MAMARIA DEBIDO AL PATRÓN MAMOGRÁFICO Y CONTROL MAMOGRÁFICO ANUAL.